Edad: 54 años
Indicación: Reducción mamaria bilateral - Control
Antecedentes familiares: No
Terapia hormonal: No
FUM: hace 11 años
Número de hijos: 1

MAMOGRAFÍA DIGITALIZADA BILATERAL CRÁNEO-CAUDAL Y MEDIO LATERAL OBLÍCUAS
Las mamas se presentan heterogéneamente densas que podría ocultar algunos nódulos pequeños (mamas tipo c).
En ambas mamas se visualizan áreas de distorsión parenquimatosa, a correlacionar con antecedente quirúrgico de la paciente.
No se observan calcificaciones sospechosas.
Se evidencian calcificaciones vasculares incipientes y calcificaciones redondeadas aisladas en ambas mamas.
Imágenes nodulares con caracteres ganglionares en ambas regiones pectoaxilares.
CONCLUSIÓN:
- Mamas con áreas densas.
- Áreas de distorsión parenquimatosa em ambas mamas, en probable relación a cambios posquirúrgicos.
- Calcificaciones con caracteres benignos en ambas mamas.
- Bi-rads 2 (según la ACR).
RECOMENDACIONES:
- Se sugiere correlación con ecografía mamaria debido al patrón mamográfico y control mamográfico anual.